Edad: 48 años
Motivo del estudio: Control
Antecedentes familiares: Tía(s)
Terapia hormonal: No
FUM: hace 9 meses
Hijos: 1
MAMOGRAFÍA DIGITAL BILATERAL CRÁNEO-CAUDAL Y MEDIO LATERAL OBLÍCUAS
NO SE OBSERVAN ALTERACIONES CUTÁNEAS NI DEL MAMELÓN.-
LAS MAMAS SE PRESENTAN HETEROGÉNEAMENTE DENSAS QUE PODRÍA OCULTAR ALGUNOS NÓDULOS PEQUEÑOS (MAMAS TIPO C).-
EN AMBAS MAMAS IMPRESIONAN ALGUNAS OPACIDADES NODULARES OVALADAS, ISODENSAS Y DE MÁRGENES OSCURECIDOS DEBIDO A LA SUPERPOSICIÓN DE TEJIDO GLANDULAR MAMARIO, POR LO QUE REQUERIRÁN DE EVALUACIÓN ECOGRÁFICA COMPLEMENTARIA.-
NO SE OBSERVAN  CALCIFICACIONES SOSPECHOSAS.-
SE VISUALIZAN CALCIFICACIONES PUNTIFORMES AISLADAS EN AMBAS MAMAS.-
IMÁGENES NODULARES CON CARACTERES GANGLIONARES EN AMBAS REGIONES PECTOAXILARES.-
CONCLUSIÓN:
- MAMAS CON ÁREAS DENSAS.-
- OPACIDADES DE NATURALEZA A DETERMINAR EN AMBAS MAMAS.-
- CALCIFICACIONES CON CARACTERES BENIGNOS EN AMBAS MAMAS.-
- BI-RADS 0 (Según la ACR). Requerirá de imágenes adicionales.-
RECOMENDACIONES:
- SE SUGIERE ECOGRAFÍA MAMARIA O CORRELACIÓN CON ESTUDIOS ANTERIORES.-